EDAD: 65 años
MOTIVO: Cancer de mama derecha
HISTORIA FAMILIAR: No
TRATAMIENTO HORMONAL: No
ÚLTIMA MENSTRUACIÓN: hace 11 años
HIJOS: 2

MAMOGRAFÍA DIGITAL IZQUIERDA CRÁNEO-CAUDAL Y MEDIO LATERAL OBLÍCUA
NO SE OBSERVAN ALTERACIONES CUTÁNEAS NI DEL MAMELÓN.
LA MAMA ESTÁ COMPUESTA POR SECTORES DISPERSOS DE DENSIDAD FIBROGLANDULAR (MAMA TIPO B).
NO SE OBSERVAN CALCIFICACIONES SOSPECHOSAS.
SE VISUALIZAN CALCIFICACIONES VASCULARES INCIPIENTES Y PUNTIFORMES AISLADAS.
IMÁGENES NODULARES CON CARACTERS GANGLIONARES EN LA REGIÓN PECTOAXILAR.
CONCLUSIÓN:
- CALCIFICACIONES CON CARACTERES BENIGNOS.
PACIENTE CONOCIDA PORTADORA DE CA DE MAMA DERECHA EN PLANES DE CIRUGÍA.
BIOPSIA DE MAMA DERECHA PRACTICADA EL 06-05-21 INORMA CARCINOMA INFILTRANTE MIXTO. BI-RADS 2 (Según la ACR).